Edad: 50 años
Indicación: Primer control mamográfico
Antecedentes familiares: No
Tratamiento hormonal: No
Última menstruación: el mes pasado
Número de hijos: 5
MAMOGRAFÍA DIGITALIZADA BILATERAL CRÁNEO-CAUDAL Y MEDIO LATERAL OBLÍCUAS
NO SE OBSERVAN ALTERACIONES CUTÁNEAS NI DEL PEZÓN.
LAS MAMAS SE PRESENTAN HETEROGÉNEAMENTE DENSAS QUE PODRÍA OCULTAR ALGUNOS NÓDULOS PEQUEÑOS (MAMAS TIPO C).
EN LA INCIDENCIA MLO, REGIÓN SUPERIOR, PLANO POSTERIOR DE LA MAMA IZQUIERDA, SE VISUALIZAN AL MENOS TRES IMÁGENES NODULARES OVALADAS, ISODENSAS, CIRCUNSCRITAS, QUE MIDEN ENTRE 4 Y 7 MM DE DIÁMETRO MAYOR, CON CARACTERES DE GANGLIOS LINFÁTICOS INTRAMAMARIOS.
NO SE OBSERVAN CALCIFICACIONES SOSPECHOSAS.
SE EVIDENCIAN CALCIFICACIONES PUNTIFORMES AISLADAS EN AMBAS MAMAS.
IMÁGENES NODULARES CON CARACTERES GANGLIONARES EN AMBAS REGIONES PECTOAXILARES.
AMBAS REGIONES PECTOAXILARES PROMINENTES, A EXPENSAS DE TEJIDO ADIPOSO.
CONCLUSIÓN:
- MAMAS CON ÁREAS DENSAS.
- IMÁGENES NODULARES CON CARACTERES DE GLI EN MAMA IZQUIERDA.
- CALCIFICACIONES CON CARACTERES BENIGNOS EN AMBAS MAMAS.
- BI-RADS 2 (Según la ACR).
RECOMENDACIONES:
- SE SUGIERE CORRELACIÓN CON ECOGRAFÍA MAMARIA DEBIDO AL PATRÓN MAMOGRÁFICO Y CONTROL MAMOGRÁFICO ANUAL.